Edad: 65 años
Motivo del estudio: Control
Historia familiar: No
Terapia hormonal: No
FUM: hace 8 años
Hijos: 2

MAMOGRAFÍA DIGITALIZADA BILATERAL CRÁNEO-CAUDAL Y MEDIO LATERAL OBLÍCUAS
No se observan alteraciones cutáneas ni del pezón.
Las mamas están compuestas por sectores dispersos de densidad fibroglandular, observándose mayor confluencia estromal en ambas regiones retroareolares (ACR tipo b).
No se observan calcificaciones sospechosas.
Se visualizan calcificaciones vasculares incipientes en ambas mamas.
Imágenes nodulares con caracteres ganglionares, en ambas regiones pectoaxilares.
CONCLUSIÓN:
- Calcificaciones con caracteres benignos en ambas mamas.
- BI-RADS ® 2 (según la ACR).
RECOMENDACIONES:
- Se sugiere correlación con ecografía mamaria y control mamográfico anual.